Edad: 58 años
Indicación: Control
Antecedentes familiares: Prima(s)
Tratamiento hormonal: No
Última menstruación: hace 11 años
Hijos: 2

MAMOGRAFÍA DIGITALIZADA BILATERAL CRÁNEO-CAUDAL Y MEDIO LATERAL OBLÍCUAS
NO SE OBSERVAN ALTERACIONES CUTÁNEAS NI DEL PEZÓN.
LAS MAMAS ESTÁN COMPUESTAS POR TEJIDO ADIPOSO CASI EN SU TOTALIDAD (MAMAS TIPO A).
EN EL CSE, PLANO POSTERIOR DE LA MAMA DERECHA, SE VISUALIZA UNA PEQUEÑA IMAGEN NODULAR OVALADA, ISODENSA, CIRCUNSCRIPTA, DE 5 MM DE DIÁMETRO MAYOR, CON CARACTERES DE GANGLIO LINFÁTICO INTRAMAMARIO.
NO SE OBSERVAN CALCIFICACIONES SOSPECHOSAS.
IMÁGENES NODULARES CON CARACTERES GAGNLIONARES, EN AMBAS REGIONES PECTOAXILARES.
CONCLUSIÓN:
- IMAGEN NODULAR CON CARÁCTER DE GLI EN MAMA DERECHA.
- BI-RADS 2 (Según la ACR).
RECOMENDACIONES:
- SE SUGIERE CONTROL MAMOGRÁFICO ANUAL.